Edad: 43 años
Indicación: Primer control mamográfico
Antecedentes familiares: No
Tratamiento hormonal: No
FUM: el mes pasado
Número de hijos: 4

MAMOGRAFÍA DIGITALIZADA BILATERAL CRÁNEO-CAUDAL Y MEDIO LATERAL OBLÍCUAS
NO SE OBSERVAN ALTERACIONES CUTÁNEAS NI DEL PEZÓN.
LAS MAMAS SE PRESENTAN HETEROGÉNEAMENTE DENSAS QUE PODRÍA OCULTAR ALGUNOS NÓDULOS PEQUEÑOS (MAMAS TIPO C).
EN EL CSE, PLANO POSTERIOR DE AMBAS MAMAS, SE VISUALIZAN DOS PEQUEÑAS IMÁGENES NODULARES OVALADAS, ISODENSAS, CIRCUNSCRITAS, LA DEL LADO DERECHO DE 5 MM Y LA DEL IZQUIERDO DE 4 MM DE DIÁMETRO MAYOR, CON CARACTERES DE GANGLIOS LINFÁTICOS INTRAMAMARIOS.
NO SE OBSERVAN CALCIFICACIONES SOSPECHOSAS.
LAS REGIONES PECTOAXILARES ABARCADAS SE PRESENTAN LIBRES.
CONCLUSIÓN:
- MAMAS CON ÁREAS DENSAS.
- IMÁGENES NODULARES CON CARACTERES DE GLI EN AMBAS MAMAS.
- BI-RADS 2 (Según la ACR).
RECOMENDACIONES:
- SE SUGIERE CORRELACIÓN CON ECOGRAFÍA MAMARIA DEBIDO AL PATRÓN MAMOGRÁFICO.